Edad: 59 años
Motivo del estudio: Control
Antecedentes familiares: No
Terapia hormonal: No
Última menstruación: hace 9 años
Número de hijos: 3

MAMOGRAFÍA DIGITALIZADA BILATERAL CRÁNEO-CAUDAL Y MEDIO LATERAL OBLÍCUAS
No se observan alteraciones cutáneas ni del pezón.
Las mamas están compuestas por sectores dispersos de densidad fibroglandular (ACR tipo b).
En la unión de cuadrantes superiores, plano medio de la mama izquierda, impresiona un área de asimetría focal, no delimitada en mamografía anterior, por lo que requerirá de evaluación complementaria.
Se evidencian calcificaciones puntiformes en ambas mamas.
Imágenes nodulares con caracteres ganglionares en ambas regiones pectoaxilares.
CONCLUSIÓN Y VALORACIÓN:
- Área de asimetría focal en mama izquierda.
- BI-RADS ® 0 (según la ACR).
RECOMENDACIONES:
- Se sugiere incidencias con compresión focalizada y magnificación de la mama izquierda y/o ecografía mamaria para posterior recategorización.